EDAD: 56 años
MOTIVO DEL ESTUDIO: Control
ANTECEDENTES FAMILIARES: Madre
TRATAMIENTO HORMONAL: No
FUM: hace 11 años
HIJOS: 10

MAMOGRAFÍA DIGITAL BILATERAL CRÁNEO-CAUDAL Y MEDIO LATERAL OBLÍCUAS
NO SE OBSERVAN ALTERACIONES CUTÁNEAS NI DEL MAMELÓN.-
LAS MAMAS ESTÁN COMPUESTAS POR TEJIDO ADIPOSO CASI EN SU TOTALIDAD (TIPO A).
NO SE OBSERVAN CALCIFICACIONES SOSPECHOSAS.
SE EVIDENCIAN CALCIFICACIONES VASCULARES INCIPIENTES Y PUNTIFORMES AISLADAS EN AMBAS MAMAS.
LAS REGIONES PECTOAXILARES ABARCADAS SE PRESENTAN LIBRES.
CONCLUSIÓN:
- CALCIFICACIONES CON CARACTERES BENIGNOS EN AMBAS MAMAS.-
- BI-RADS 2 (Según la ACR).
RECOMENDACIONES:
- SE SUGIERE CONTROL ANUAL.